Edad: 75 años
Motivo: Control
Historia familiar: No
Terapia hormonal: T4
FUM: hace 18 años
Hijos: 3
MAMOGRAFÍA DIGITALIZADA BILATERAL CRÁNEO-CAUDAL Y MEDIO LATERAL OBLÍCUAS
No se observan alteraciones cutáneas ni del pezón.
Las mamas están compuestas por sectores dispersos de densidad fibroglandular (ACR tipo b).
Se evidencian calcificaciones vasculares incipientes y redondeadas aisladas en ambas mamas, y una calcificación grosera en la mama derecha.
No se visualizan calcificaciones sospechosas de malignidad.
Las regiones pectoaxilares abarcadas se presentan libres.
No se cuenta con estudios previos para informe comparativo.
CONCLUSIÓN Y VALORACIÓN:
- Calcificaciones con caracteres benignos en ambas mamas.
- BI-RADS ® 2 (según la ACR).
RECOMENDACIONES:
- Se sugiere control anual.